EDAD: 57 años
MOTIVO DEL ESTUDIO: Control
ANTECEDENTES FAMILIARES: No
TERAPIA HORMONAL: No
ÚLTIMA MENSTRUACIÓN: hace 12 años
NÚMERO DE HIJOS: 1

MAMOGRAFÍA DIGITAL BILATERAL CRÁNEO-CAUDAL Y MEDIO LATERAL OBLÍCUAS
NO SE OBSERVAN ALTERACIONES CUTÁNEAS NI DEL PEZÓN.
LAS MAMAS SE PRESENTAN HETEROGÉNEAMENTE DENSAS QUE PODRÍA OCULTAR ALGUNOS NÓDULOS PEQUEÑOS (MAMAS TIPO C).
EN LA UNIÓN DE CUADRANTES INTERNOS, PLANO POSTERIOR DE LA MAMA IZQUIERDA, SE VISUALIZAN CALCIFICACIONES GROSERAS, EN “PALOMITA DE MAÍZ”, CON CARACTERES DE FIBROADENOMA INVOLUTIVO CALCIFICADO.
EN AMBAS MAMAS IMPRESIONAN ALGUNAS OPACIDADES NODULARES OVALADAS, ISODENSAS Y DE MÁRGENES OSCURECIDOS, QUE MIDEN ENTRE 4 Y 8 MM DE DIÁMETRO MAYOR.
NO SE OBSERVAN CALCIFICACIONES SOSPECHOSAS.
SE EVIDENCIAN CALCIFICACIONES VASCULARES INCIPIENTES Y REDONDEADAS AISLADAS EN AMBAS MAMAS.
IMÁGENES NODULARES CON CARACTERES GANGLIONARES EN AMBAS REGIONES PECTOAXILARES.
SIN CAMBIOS SIGNIFICATIVOS CON RESPECTO A MAMOGRAFÍAS ANTERIORES.
CONCLUSIÓN:
- MAMAS CON ÁREAS DENSAS.
- IMAGEN COMPATIBLE CON FIBROADENOMA CALCIFICADO EN MAMA IZQUIERDA.
- OPACIDADES NODULARES DE NATURALEZA A DETERMINAR EN AMBAS MAMAS.
- CALCIFICACIONES CON CARACTERES BENIGNOS EN AMBAS MAMAS.
- BI-RADS 0 (Según la ACR). Requerirá de estudio complementario.
RECOMENDACIONES:
- SE SUGIERE ECOGRAFÍA MAMARIA PARA POSTERIOR RECATEGORIZACIÓN.